Edad: 67 años
Motivo: Control
Antecedentes familiares: No
Terapia hormonal: No
Última menstruación: hace 18 años
Número de hijos: 4
MAMOGRAFÍA DIGITAL BILATERAL CRÁNEO-CAUDAL Y MEDIO LATERAL OBLÍCUAS
NO SE OBSERVAN ALTERACIONES CUTÁNEAS. IMPRESIONA PEZÓN UMBILICADO BILATERAL.
LAS MAMAS ESTÁN COMPUESTAS POR SECTORES DISPERSOS DE DENSIDAD FIBROGLADULAR, OBSERVÁNDOSE MAYOR CONFLUENCIA ESTROMAL EN AMBAS REGIONES RETROAREOLARES (MAMAS TIPO B).
NO SE EVIDENCIAN CALCIFICACIONES SOSPECHOSAS.
SE OBSERVAN CALCIFICACIONES PUNTIFORMES AISLADAS EN AMBAS MAMAS.
IMÁGENES NODULARES CON CARACTERES GANGLIONARES EN AMBAS REGIONES PECTOAXILARES.
CONCLUSIÓN:
- CALCIFICACIONES CON CARACTERES BENIGNOS EN AMBAS MAMAS.
- BI-RADS 2 (Según la ACR).
RECOMENDACIONES:
- SE SUGIERE CORRELACIÓN CON ECOGRAFÍA MAMARIA Y CONTROL ANUAL.